Edad: 47 años
Motivo del estudio: Primer control mamográfico
Antecedentes familiares: No
Tratamiento hormonal: No
Última menstruación: el mes pasado
Hijos: 2
MAMOGRAFÍA DIGITALIZADA BILATERAL CRÁNEO-CAUDAL Y MEDIO LATERAL OBLÍCUAS
No se observan alteraciones cutáneas ni del pezón.
Las mamas son muy densas, lo que disminuye la sensibilidad mamográfica (ACR tipo d).
En ambas mamas impresionan áreas de asimetrías, de aspecto nodular, las cuales requerirán de evaluación complementaria.
No se visualizan calcificaciones sospechosas de malignidad.
Se evidencian calcificaciones puntiformes aisladas en ambas mamas.
Imagen nodular visualizado parcialmente, con carácter ganglionar, en la región pectoaxilar derecha.
No se cuenta con estudios previos para informe comparativo.
CONCLUSIÓN:
- Mamas densas.
- Asimetrías nodulares en ambas mamas.
- Calcificaciones con caracteres benignos en ambas mamas.
- BI-RADS ® 0 (según la ACR).
RECOMENDACIONES:
- Se sugiere ecografía mamaria para posterior recategorización.